Edad: 49 años
Indicación: Control
Historia familiar: No
Tratamiento hormonal: No
Número de hijos: 2
MAMOGRAFÍA DIGITAL BILATERAL CRÁNEO-CAUDAL Y MEDIO LATERAL OBLÍCUAS
NO SE OBSERVAN ALTERACIONES CUTÁNEAS NI DEL MAMELÓN.
LAS MAMAS SE PRESENTAN HETEROGÉNEAMENTE DENSAS EN AMBAS REGIONES RETROAREOLARES, QUE PODRÍA OCULTAR ALGUNOS NÓDULOS PEQUEÑOS, EL RESTO DE LAS DOS MAMAS SE COMPONE DE SECTORES DISPERSOS DE DENSIDAD FIBROGLANDULAR (MAMAS TIPO C).
NO SE OBSERVAN CALCIFICACIONES SOSPECHOSAS.
SE VISUALIZAN CALCIFICACIONES PUNTIFORMES AISLADAS EN AMBAS MAMAS.
IMÁGENES NODULARES CON CARACTERES GANGLIONARES EN AMBAS REGIONES PECTOAXILARES.
SIN CAMBIOS SIGNIFICATIVOS CON RESPECTO A MAMOGRAFÍA ANTERIOR REALIZADA EN FECHA 28-01-19.
CONCLUSIÓN:
- MAMAS CON ÁREAS DENSAS.
- CALCIFICACIONES CON CARACTERES BENIGNOS EN AMBAS MAMAS.
- BI-RADS 2 (Según la ACR).
RECOMENDACIONES:
- SE SUGIERE CORRELACIÓN CON ECOGRAFÍA MAMARIA DEBIDO AL PATRÓN MAMOGRÁFICO.